Edad: 62 años
Motivo del estudio: Control
Historia familiar: No
Tratamiento hormonal: No
Última menstruación: hace 7 años
Número de hijos: 1
MAMOGRAFÍA DIGITAL BILATERAL CRÁNEO-CAUDAL Y MEDIO LATERAL OBLÍCUAS
NO SE OBSERVAN ALTERACIONES CUTÁNEAS NI DEL MAMELÓN.
LAS MAMAS SE PRESENTAN HETEROGÉNEAMENTE DENSAS QUE PODRÍAN OCULTAR ALGUNOS NÓDULOS PEQUEÑOS (MAMAS TIPO C).
EN AMBAS MAMAS IMPRESIONAN ALGUNAS IMÁGENES NODULARES OVALADAS, ISODENSAS Y DE MÁRGENES OSCURECIDOS, LA DE MEJOR DELIMITACIÓN SE UBICA EN EL CII, PLANO MEDIO DE LA MAMA DERECHA Y MIDE 11 MM DE DIÁMETRO MAYOR.
NO SE OBSERVAN CALCIFICACIONES SOSPECHOSAS.
SE EVIDENCIAN CALCIFICACIONES REDONDEADAS Y PUNTIFORMES AISLADAS EN AMBAS MAMAS Y UNA GROSERA EN LA MAMA IZQUIERDA.
LAS REGIONES PECTOAXILARES FUERON ESCADASMENTE ABARCADAS.
CONCLUSIÓN:
- MAMAS CON ÁREAS DENSAS.
- IMÁGENES NODULARES DE NATURALEZA A DETERMINAR EN AMBAS MAMAS.
- CALCIFICACIONES CON CARACTERES BENIGNOS EN AMBAS MAMAS.
- BI-RADS 0 (Según la ACR). Requerirá de imágenes adicionales.
RECOMENDACIONES:
- SE SUGIERE ECOGRAFÍA MAMARIA Y CORRELACIÓN CON ESTUDIOS ANTERIORES PARA POSTERIOR RECATEGORIZACIÓN.